Edad: 53 años
Motivo: Control
Antecedentes familiares: Tía(s)
Terapia hormonal: No
Última menstruación: hace 1 año
Número de hijos: 1
MAMOGRAFÍA DIGITALIZADA BILATERAL CRÁNEO-CAUDAL Y MEDIO LATERAL OBLÍCUAS
No se observan alteraciones cutáneas ni del pezón.
Las mamas están compuestas por tejido adiposo casi en su totalidad (ACR tipo a).
Se evidencian calcificaciones vasculares incipientes y anulares difusas en ambas mamas.
No se visualizan calcificaciones sospechosas de malignidad.
Imágenes nodulares con caracteres ganglionares en ambas regiones pectoaxilares.
Sin cambios significativos con respecto a mamografía anterior.
CONCLUSIÓN Y VALORACIÓN:
- Calcificaciones con caracteres benignos en ambas mamas.
- BI-RADS ® 2 (según la ACR).
RECOMENDACIONES:
- Se sugiere control mamográfico anual.